Edad: 47 años
Motivo del estudio: Primer control mamográfico
Antecedentes familiares: No
Tratamiento hormonal: No
FUM: el mes pasado
Número de hijos: 5

MAMOGRAFÍA DIGITAL BILATERAL CRÁNEO-CAUDAL Y MEDIO LATERAL OBLÍCUAS
NO SE OBSERVAN ALTERACIONES CUTÁNEAS NI DEL MAMELÓN.
LAS MAMAS SE PRESENTAN HETEROGÉNEAMENTE DENSAS QUE PODRÍA OCULTAR ALGUNOS NÓDULOS PEQUEÑOS (MAMAS TIPO C).
EN AMBAS MAMAS SE VISUALIZAN VARIAS IMÁGENES NODULARES OVALADAS, ISODENSAS, ALGUNAS CIRCUNSCRITAS Y OTRAS DE MÁRGENES OSCURECIDOS, LAS DE MAYOR TAMAÑO SE UBICAN, UNA EN EL CSE, PLANO MEDIO DE LA MAMA DERECHA, Y MIDE 18 MM DE DIÁMETRO MAYOR, Y OTRA, EN LA UNIÓN DE CUADRANTES SUPERIORES, PLANO MEDIO DE LA MAMA IZQUIERDA, DE 15 MM DE DIÁMETRO MAYOR.
NO SE OBSERVAN CALCIFICACIONES SOSPECHOSAS.
SE EVIDENCIAN CALCIFICACIONES PUNTIFORMES AISLADAS EN AMBAS MAMAS Y UNA ANULAR EN LA MAMA IZQUIERDA.
IMÁGENES NODULARES CON CARACTERES GANGLIONARES EN LA REGIÓN PECTOAXILAR DERECHA.
CONCLUSIÓN:
- MAMAS CON ÁREAS DENSAS.
- IMÁGENES NODULARES DE NATURALEZA A DETERMINAR EN AMBAS MAMAS.
- CALCIFICACIONES CON CARACTERES BENIGNOS EN AMBAS MAMAS.
- BI-RADS 0 (Según la ACR). Requerirá de estudio complementario.
RECOMENDACIONES:
- SE SUGIERE ECOGRAFÍA MAMARIA PARA POSTERIOR RECATEGORIZACIÓN.